EDAD: 66 años
INDICACIÓN: Control
ANTECEDENTES FAMILIARES: No
TERAPIA HORMONAL: No
FUM: hace 16 años
HIJOS: 2

MAMOGRAFÍA DIGITALIZADA BILATERAL CRÁNEO-CAUDAL Y MEDIO LATERAL OBLÍCUAS
No se observan alteraciones cutáneas ni del pezón.
Las mamas están compuestas por sectores dispersos de densidad fibroglandular (ACR tipo b).
No se visualizan calcificaciones sospechosas de malignidad.
Se evidencian calcificaciones vasculares y redondeadas aisladas en ambas mamas.
Imágenes nodulares con caracteres ganglionares en ambas regiones pectoaxilares.
No se cuenta con estudios anteriores para informe comparativo.
CONCLUSIÓN Y VALORACIÓN:
- Calcificaciones con caracteres benignos en ambas mamas.
- BI-RADS ® 2 (según la ACR).
RECOMENDACIONES:
- Se sugiere correlación con ecografía mamaria y control mamográfico anual.